Edad: 41 años
Motivo: Control
Antecedentes familiares: Tía(s)
Terapia hormonal: No
Última menstruación: este mes
Hijos: 1
MAMOGRAFÍA DIGITALIZADA BILATERAL CRÁNEO-CAUDAL Y MEDIO LATERAL OBLÍCUAS
Las mamas impresionan asimétricas, siendo la de mayor tamaño la del lado izquierdo.
No se observan alteraciones cutáneas ni del pezón.
Las mamas están compuestas por sectores dispersos de densidad fibroglandular (ACR tipo b).
En el CSE, plano medio de la mama derecha, se observa un área de asimetría focal, la cual podría corresponder a una superposición estromal y requerirá de evaluación complementaria.
No se visualizan calcificaciones sospechosas de malignidad.
Imágenes nodulares con caracteres ganglionares, en ambas regiones pectoaxilares.
No se cuenta con estudios anteriores para informe comparativo.
CONCLUSIÓN Y VALORACIÓN:
- Área de asimetría focal en mama derecha.
- BI-RADS ® 0 (según la ACR). Requerirá de estudio complementario.
RECOMENDACIONES:
- Se sugiere correlación con ecografía mamaria para posterior recategorización.